Edad: 61 años
Motivo del estudio: Control
Historia familiar: No
Tratamiento hormonal: No
Última menstruación: hace 10 años
Número de hijos: 2
MAMOGRAFÍA DIGITALIZADA BILATERAL CRÁNEO-CAUDAL Y MEDIO LATERAL OBLÍCUAS
No se observan alteraciones cutáneas ni del pezón.
Las mamas están compuestas por sectores dispersos de densidad fibroglandular (ACR tipo b).
No se logra apreciar nódulos, asimetrías ni distorsión de la arquitectura parenquimatosa.
No se visualizan calcificaciones sospechosas de malignidad.
Las regiones pectoaxilares abarcadas se presentan libres.
Sin cambios significativos con respecto a mamografías anteriores.
CONCLUSIÓN Y VALORACIÓN:
- Mamografía dentro de los parámetros normales para la edad de la paciente.
- BI-RADS ® 1 (según la ACR).
RECOMENDACIONES:
- Se sugiere control anual.